EDAD: 64 años
MOTIVO: Primer control mamográfico
HISTORIA FAMILIAR: No
TRATAMIENTO HORMONAL: No
ÚLTIMA MENSTRUACIÓN: hace 19 años

MAMOGRAFÍA DIGITAL BILATERAL CRÁNEO-CAUDAL Y MEDIO LATERAL OBLÍCUAS
NO SE OBSERVAN ALTERACIONES CUTÁNEAS NI DEL MAMELÓN.
LAS MAMAS ESTÁN COMPUESTAS POR TEJIDO ADIPOSO CASI EN SU TOTALIDAD (TIPO A).
EN EL PLANO ANTERIOR DE LA MAMA IZQUIERDA, SE VISUALIZAN DOS PEQUEÑAS IMÁGENES NODULARES CIRCUNSCRITAS, UNA EN LA UNIÓN DE CUADRANTES SUPERIORES, OVALADA E HIPODENSA, DE 5 MM DE DIÁMETRO MAYOR, Y LA OTRA, EN EL CSE, REDONDEADA, DE CONTENIDO ADIPOSO Y DE PAREDES PARCIALMENTE CALCIFICADAS, DE 6 MM DE DIÁMETRO, ESTA ÚLTIMA CON CARACTERES DE QUISTE OLEOSO.
NO SE OBSERVAN CALCIFICACIONES SOSPECHOSAS.
SE EVIDENCIAN CALCIFICACIONES PUNTIFORMES AISLADAS EN AMBAS MAMAS.
IMÁGENES NODULARES CON CARACTERES GAGNLIONARES, EN LA REGIÓN PECTOAXILAR DERECHA.
CONCLUSIÓN:
- IMAGEN NODULAR DE NATURALEZA A DETERMINAR EN MAMA IZQUIERDA.
- IMAGEN NODULAR CON CARÁCTER DE QUISTE OLEOSO EN MAMA IZQUIERDA.
- CALCIFICACIONES CON CARACTERES BENIGNOS EN AMBAS MAMAS.
- BI-RADS 0 (Según la ACR). Requerirá de estudio complementario.
RECOMENDACIONES:
- SE SUGIERE ECOGRAFÍA MAMARIA PARA POSTERIOR RECATEGORIZACIÓN.